Edad: 52 años
Motivo: Control
Historia familiar: No
Tratamiento hormonal: No
FUM: hace 4 años
Hijos: 2

MAMOGRAFÍA DIGITAL BILATERAL CRÁNEO-CAUDAL Y MEDIO LATERAL OBLÍCUAS
NO SE OBSERVAN ALTERACIONES CUTÁNEAS NI DEL MAMELÓN.
LAS MAMAS ESTÁN COMPUESTAS POR SECTORES DISPERSOS DE DENSIDAD FIBROGLANDULAR (TIPO B).
EN LA INCIDENCIA MLO, REGIÓN SUPERIOR, PLANO POSTERIOR DE LA MAMA DERECHA, IMPRESIONA UNA IMAGEN NODULAR OVALADA, ISODENSA Y DE MÁRGENES OSCURECIDOS, DE 6 MM DE DIÁMETRO MAYOR, LA CUAL REQUERIRÁ DE EVALUACIÓN ECOGRÁFICA COMPLEMENTARIA.
NO SE OBSERVAN CALCIFICACIONES SOSPECHOSAS.
SE VISUALIZAN CALCIFICACIONES PUNTIFORMES AISLADAS EN AMBAS MAMAS Y UNA REDONDEADA EN LA MAMA DERECHA.
IMÁGENES NODULARES CON CARACTERES GANGLIONARES EN AMBAS REGIONES PECTOAXILARES.
CONCLUSIÓN:
- IMAGEN NODULAR DE NATURALEZA A DETERMINAR EN MAMA DERECHA.
- CALCIFICACIONES CON CARACTERES BENIGNOS EN AMBAS MAMAS.
- BI-RADS 0 (Según la ACR). Requerirá de estudio complementario.
RECOMENDACIONES:
- SE SUGIERE ECOGRAFÍA MAMARIA PARA POSTERIOR RECATEGORIZACIÓN.